Edad: 41 años
Indicación: Mastalgia bilateral – Primer control mamográfico
Historia familiar: No
Terapia hormonal: No
FUM: hace 11 años
Número de hijos: 0

MAMOGRAFÍA DIGITAL BILATERAL CRÁNEO-CAUDAL Y MEDIO LATERAL OBLÍCUAS
NO SE OBSERVAN ALTERACIONES CUTÁNEAS. PEZÓN UMBILICADO IZQUIERDO.
LAS MAMAS ESTÁN COMPUESTAS POR TEJIDO ADIPOSO CASI EN SU TOTALIDAD (TIPO A).
EN EL CSE, PLANO MEDIO DE LA MAMA IZQUIERDA, SE VISUALIZA UNA IMAGEN NODULAR OVALADA, ISODENSA, CIRCUNSCRIPTA, DE 6 MM DE DIÁMETRO MAYOR, LA CUAL REQUERIRÁ DE EVALUACIÓN ECOGRÁFICA.
NO SE OBSERVAN CALCIFICACIONES SOSPECHOSAS.
IMÁGENES NODULARES CON CARACTERES GAGNLIONARES EN LA REGIÓN PECTOAXILAR IZQUIERDA.
CONCLUSIÓN:
- IMAGEN NODULAR DE NATURALEZA A DETERMINAR EN MAMA IZQUIERDA.
- BI-RADS 0 (Según la ACR). Requerirá de estudio complementario.
RECOMENDACIONES:
- SE SUGIERE ECOGRAFÍA MAMARIA PARA POSTERIOR RECATEGORIZACIÓN.